EDAD: 70 años
MOTIVO DEL ESTUDIO: Control
ANTECEDENTES FAMILIARES: No
TERAPIA HORMONAL: No
ÚLTIMA MENSTRUACIÓN: hace 20 años
HIJOS: 12
MAMOGRAFÍA DIGITAL BILATERAL CRÁNEO-CAUDAL Y MEDIO LATERAL OBLÍCUAS
NO SE OBSERVAN ALTERACIONES CUTÁNEAS. IMPRESIONA PEZÓN UMBILICADO IZQUIERDO.
LAS MAMAS ESTÁN COMPUESTAS POR SECTORES DISPERSOS DE DENSIDAD FIBROGLANDULAR (MAMAS TIPO B).
EN LA REGIÓN RETROAREOLAR, PLANO ANTERIOR DE LA MAMA IZQUIERDA, SE VISUALIZA UN ÁREA DE ASIMETRÍA FOCAL, SUGERENTE DE ESTUDIO COMPLEMENTARIO.
NO SE OBSERVAN CALCIFICACIONES SOSPECHOSAS.
SE EVIDENCIAN CALCIFICACIONES VASCULARES INCIPIENTES Y PUNTIFORMES AISLADAS EN AMBAS MAMAS.
IMÁGENES NODULARES CON CARACTERES GANGLIONARES EN AMBAS REGIONES PECTOAXILARES, ALGUNAS PARCIALMENTE VISUALIZADAS.
CONCLUSIÓN:
- ÁREA DE DENSIDAD FOCAL ASIMÉTRICA EN MAMA IZQUIERDA.
- CALCIFICACIONES CON CARACTERES BENIGNOS EN AMBAS MAMAS.
- BI-RADS 0 (Según la ACR). Requerirá de estudio complementario.
RECOMENDACIONES:
- SE SUGIERE ECOGRAFÍA MAMARIA PARA POSTERIOR RECATEGORIZACIÓN.